Edad: 40 años
Motivo del estudio: Control
Historia familiar: No
Terapia hormonal: T4
FUM: el mes pasado
Hijos: 1

MAMOGRAFÍA DIGITALIZADA BILATERAL CRÁNEO-CAUDAL Y MEDIO LATERAL OBLÍCUAS
No se observan alteraciones cutáneas ni del pezón.
Las mamas están compuestas por sectores dispersos de densidad fibroglandular (ACR tipo b).
En ambas mamas impresionan algunas opacidades nodulares ovaladas, isodensas y de márgenes oscurecidos, que miden entre 3 y 6 mm de diámetro mayor, ya delimitadas en mamografía anterior.
No se visualizan calcificaciones sospechosas de malignidad.
Imágenes nodulares con caracteres ganglionares en ambas regiones pectoaxilares.
CONCLUSIÓN Y VALORACIÓN:
- Opacidades nodulares de naturaleza a determinar en ambas mamas.
- BI-RADS ® 0 (según la ACR).
RECOMENDACIONES:
- Se sugiere ecografía mamaria para posterior recategorización.